Edad: 47 años
Indicación: Control
Historia familiar: No
Tratamiento hormonal: No
Última menstruación: hace 2 años
Hijos: 0

MAMOGRAFÍA DIGITAL BILATERAL CRÁNEO-CAUDAL Y MEDIO LATERAL OBLÍCUAS
NO SE OBSERVAN ALTERACIONES CUTÁNEAS NI DEL MAMELÓN.
LAS MAMAS SE PRESENTAN HETEROGÉNEAMENTE DENSAS QUE PODRÍA OCULTAR ALGUNOS NÓDULOS PEQUEÑOS (MAMAS TIPO C).
EN LA MAMA DERECHA, IMPRESIONAN AL MENOS TRES IMÁGENES NODULARES OVALADAS, ISODENSAS, CIRCUNSCRITAS, QUE MIDEN ENTRE 5 Y 11 MM DE DIÁMETRO MAYOR.
NO SE OBSERVAN CALCIFICACIONES SOSPECHOSAS.
SE VISUALIZAN CALCIFICACIONES PUNTIFORMES AISLADAS EN AMBAS MAMAS Y UNA REDONDEADA EN LA MAMA IZQUIERDA.
IMÁGENES NODULARES CON CARACTERES GANGLIONARES EN AMBAS REGIONES PECTOAXILARES.
SIN CAMBIOS SIGNIFICATIVOS CON RESPECTO A MAMOGRAFÍA ANTERIOR REALIZADA EL 02-04-19 EN ESTE MISMO SERVICIO.
CONCLUSIÓN:
- MAMAS CON ÁREAS DENSAS.
- IMÁGENES NODULARES DE NATURALEZA A DETERMINAR EN MAMA DERECHA.
- CALCIFICACIONES CON CARACTERES BENIGNOS EN AMBAS MAMAS.
- BI-RADS 0 (Según la ACR). Requerirá de estudio complementario.
RECOMENDACIONES:
- SE SUGIERE ECOGRAFÍA MAMARIA PARA POSTERIOR RECATEGORIZACIÓN.